Edad: 68 años
Indicación: Control
Historia familiar: No
Terapia hormonal: No
Última menstruación: hace 13 años

MAMOGRAFÍA DIGITALIZADA BILATERAL CRÁNEO-CAUDAL Y MEDIO LATERAL OBLÍCUAS
No se observan alteraciones cutáneas ni del pezón.
Las mamas están compuestas por sectores dispersos de densidad fibroglandular (ACR tipo b).
En el CSE, plano anterior de la mama izquierda, se observa una pequeña imagen nodular ovalada, isodensa, circunscrita, de 5 mm de diámetro mayor. Adyacente a la misma, pero en el plano medio, impresiona un área de asimetría focal, la cual requerirá de evaluación complementaria.
Se evidencian calcificaciones vasculares y anulares difusas en ambas mamas.
No se visualizan calcificaciones sospechosas de malignidad.
Imágenes nodulares con caracteres ganglionares, en ambas regiones pectoaxilares.
No se cuenta con estudios anteriores para informe comparativo.
CONCLUSIÓN Y VALORACIÓN:
- Imagen nodular de naturaleza a determinar en la mama izquierda.
- Área de asimetría focal en mama izquierda.
- Calcificaciones con caracteres benignos en ambas mamas.
- BI-RADS ® 0 (según la ACR). Requerirá de estudio complementario.
RECOMENDACIONES:
- Se sugiere ecografía mamaria para posterior recategorización.